Edad: 47 años
Motivo del estudio: Control
Historia familiar: No
Tratamiento hormonal: No
Última menstruación: hace 1 año
Número de hijos: 2

MAMOGRAFÍA DIGITALIZADA BILATERAL CRÁNEO-CAUDAL Y MEDIO LATERAL OBLÍCUAS
No se observan alteraciones cutáneas ni del pezón.
Las mamas están compuestas por sectores dispersos de densidad fibroglandular (ACR tipo b).
En el CSE, plano posterior de ambas mamas, se visualizan dos imágenes nodulares ovaladas, isodensas, circunscritas, la del lado derecho mide 4 mm y la del izquierdo 5 mm de diámetro mayor, con caracteres de ganglios linfáticos intramamarios.
No se evidencian calcificaciones sospechosas de malignidad.
Imágenes nodulares con caracteres ganglionares en ambas regiones pectoaxilares.
Regiones pectoaxilares ligeramente prominentes, a expensas de tejido adiposo.
Sin cambios significativos con respecto a mamografía anterior.
CONCLUSIÓN Y VALORACIÓN:
- Imágenes nodulares con caracteres de GLI en ambas mamas.
- BI-RADS ® 2 (según la ACR).
RECOMENDACIONES:
- Se sugiere control anual.